Edad: 63 años
Motivo: Control
Antecedentes familiares: No
Tratamiento hormonal: No
FUM: hace 20 años
Número de hijos: 1
MAMOGRAFÍA DIGITALIZADA BILATERAL CRÁNEO-CAUDAL Y MEDIO LATERAL OBLÍCUAS
No se observan alteraciones cutáneas ni del pezón.
Las mamas están compuestas por sectores dispersos de densidad fibroglandular (ACR tipo b).
En el CSE de ambas mamas, se visualizan algunas pequeñas opacidades nodulares ovaladas, isodensas, circunscritas, que miden en promedio entre 4 y 6 mm de diámetro mayor, con caracteres de ganglios linfáticos intramamarios.
Se evidencian calcificaciones vasculares incipientes en ambas mamas.
No se visualizan calcificaciones sospechosas de malignidad.
Imágenes nodulares con caracteres ganglionares, en ambas regiones pectoaxilares.
No se cuenta con estudios anteriores para informe comparativo.
CONCLUSIÓN Y VALORACIÓN:
- Imágenes nodulares con caracteres de GLI en ambas mamas.
- Calcificaciones con caracteres benignos en ambas mamas.
- BI-RADS ® 2 (según la ACR).
RECOMENDACIONES:
- Se sugiere correlación con ecografía mamaria y control mamográfico anual.